EDAD: 53 años
MOTIVO DEL ESTUDIO: Primer control mamográfico
HISTORIA FAMILIAR: No
TERAPIA HORMONAL: No
ÚLTIMA MENSTRUACIÓN: hace 2 años
HIJOS: 1
MAMOGRAFÍA DIGITAL BILATERAL CRÁNEO-CAUDAL Y MEDIO LATERAL OBLÍCUAS
NO SE OBSERVAN ALTERACIONES CUTÁNEAS NI DEL MAMELÓN.
LAS MAMAS SE PRESENTAN HETEROGÉNEAMENTE DENSAS QUE PODRÍA OCULTAR ALGUNOS NÓDULOS PEQUEÑOS, OBSERVÁNDOSE MAYOR CONFLUENCIA ESTROMAL EN AMBAS REGIONES RETROAREOLARES (MAMAS TIPO C).
NO SE OBSERVAN CALCIFICACIONES SOSPECHOSAS.
SE VISUALIZAN CALCIFICACIONES PUNTIFORMES AISLADAS EN AMBAS MAMAS.
IMÁGENES NODULARES CON CARACTERES GANGLIONARES EN AMBAS REGIONES PECTOAXILARES.
CONCLUSIÓN:
- MAMAS CON ÁREAS DENSAS.
- CALCIFICACIONES CON CARACTERES BENIGNOS EN AMBAS MAMAS.
- BI-RADS 2 (Según la ACR).
RECOMENDACIONES:
- SE SUGIERE CORRELACIÓN CON ECOGRAFÍA MAMARIA DEBIDO AL PATRÓN MAMOGRÁFICO.